Edad: 45 años
Motivo del estudio: Primer control
Antecedentes familiares: No
Tratamiento hormonal: No
Última menstruación: este mes
Número de hijos: 1

MAMOGRAFÍA DIGITAL BILATERAL CRÁNEO-CAUDAL Y MEDIO LATERAL OBLÍCUAS
LAS MAMAS SE PRESENTAN HETEROGÉNEAMENTE DENSAS QUE PODRÍAN OCULTAR ALGUNOS NÓDULOS PEQUEÑOS (MAMAS TIPO C).-
EN AMBAS MAMAS IMPRESIONAN ALGUNAS IMÁGENES NODULARES OVALADAS, ISODENSAS Y DE MÁRGENES OSCURECIDOS, AL DE MEJOR DELIMITACIÓN SE VISUALIZA EN LA INCIDENCIA MLO, REGIÓN SUPERIOR, PLANO PROFUNDO DE LA MAMA DERECHA Y MIDE 5 MM DE DIPÁMETRO MAYOR.-
NO SE OBSERVAN  CALCIFICACIONES SOSPECHOSAS.-
LAS REGIONES PECTOAXILARES ABARCADAS SE PRESENTAN LIBRES.-
CONCLUSIÓN:
- MAMAS CON ÁREAS DENSAS.-
- IMÁGENES NODULARES DE NATURALEZA A DETERMINAR EN AMBAS MAMAS.-
- BI-RADS 0 (Según la ACR).-
RECOMENDACIONES:
- SE SUGIERE ECOGRAFÍA MAMARIA PARA POSTERIOR RECATEGORIZACIÓN.-